Edad: 55 años
Motivo: Control
Historia familiar: No
Terapia hormonal: No
FUM: hace 6 años
Número de hijos: 2

MAMOGRAFÍA DIGITALIZADA BILATERAL CRÁNEO-CAUDAL Y MEDIO LATERAL OBLÍCUAS
NO SE OBSERVAN ALTERACIONES CUTÁNEAS NI DEL MAMELÓN.
LAS MAMAS SE PRESENTAN HETEROGÉNEAMENTE DENSAS QUE PODRÍAN OCULTAR ALGUNOS NÓDULOS PEQUEÑOS (MAMAS TIPO C).
EN AMBAS MAMAS IMPRESIONAN ALGUNAS OPACIDADES NODULARES OVALADAS, ISODENSAS Y DE MÁRGENES OSCURECIDOS, QUE MIDEN ENTRE 3 Y 6 MM DE DIÁMETRO MAYOR.
NO SE OBSERVAN CALCIFICACIONES SOSPECHOSAS.
SE VISUALIZAN CALCIFICACIONES PUNTIFORMES AISLADAS EN AMBAS MAMAS.
IMÁGENES NODULARES CON CARACTERES GANGLIONARES EN AMBAS REGIONES PECTOAXILARES.
SIN CAMBIOS SIGNIFICATIVOS CON RESPECTO A MAMOGRAFÍA ANTERIOR REALIZADA EN FECHA 01-02-20 EN ESTE MISMO SERVICIO.
CONCLUSIÓN:
- MAMAS CON ÁREAS DENSAS.
- OPACIDADES NODULARES DE NATURALEZA A DETERMINAR EM AMBAS MAMAS.
- CALCIFICACIONES CON CARACTERES BENIGNAS EN AMBAS MAMAS.
- BI-RADS 0 (Según la ACR). Requerirá de estudio complementario.
RECOMENDACIONES:
- SE SUGIERE CORRELACIÓN CON ECOGRAFÍA MAMARIA DEBIDO AL PATRÓN MAMOGRÁFICO.